Edad: 42 años
Indicación: Control
Historia familiar: Prima(s)
Terapia hormonal: No
Última menstruación: este mes
Hijos: 2

MAMOGRAFÍA DIGITAL BILATERAL CRÁNEO-CAUDAL Y MEDIO LATERAL OBLÍCUAS
NO SE OBSERVAN ALTERACIONES CUTÁNEAS NI DEL MAMELÓN.
LAS MAMAS SE PRESENTAN HETEROGÉNEAMENTE DENSAS QUE PODRÍA OCULTAR ALGUNOS NÓDULOS PEQUEÑOS (MAMAS TIPO C).
EN AMBAS MAMAS IMPRESIONAN ALGUNAS OPACIDADES NODULARES OVALADAS, ISODENSAS Y DE MÁRGENES OSCURECIDOS, QUE MIDEN ENTRE 3 Y 6 MM DE DIÁMETRO MAYOR.
NO SE OBSERVAN CALCIFICACIONES SOSPECHOSAS.
SE VISUALIZAN CALCIFICACIONES PUNTIFORMES AISLADAS EN AMBAS MAMAS.
IMÁGENES NODULARES VISUALIZADOS PARCIALMENTE, CON CARACTERES GANGLIONARES, EN AMBAS REGIONES PECTOAXILARES.
SIN CAMBIOS SIGNIFICATIVOS CON RESPECTO A MAMOGRAFÍAS ANTERIORES DEL 2019 Y 202O.
CONCLUSIÓN:
-  MAMAS CON ÁREAS DENSAS.
-  CALCIFICACIONES CON CARACTERES BENIGNOS EN AMBAS MAMAS.
- OPACIDADES NODULARES EN AMBAS MAMAS, LAS CUALES SEGÚN ECOGRAFÍA DE FECHA 10-12-19 CORRESPONDERÍAN A QUISTES SIMPLES. BI-RADS 2 (Según la ACR).
RECOMENDACIONES:
- SE SUGIERE CORRELACIÓN CON ECOGRAFÍA MAMARIA ACTUALIZADA Y CONTROL MAMOGRÁFICO ANUAL.